Edad: 26 años
Motivo del estudio: Nódulo palpable en mama izq – Primer control mamográfico.
Historia familiar: No
Tratamiento hormonal: No
Última menstruación: el mes pasado
Número de hijos: 0

MAMOGRAFÍA DIGITAL BILATERAL CRÁNEO-CAUDAL Y MEDIO LATERAL OBLÍCUAS
NO SE OBSERVAN ALTERACIONES CUTÁNEAS NI DEL MAMELÓN.
LAS MAMAS SE PRESENTAN HETEROGÉNEAMENTE DENSAS QUE PODRÍA OCULTAR ALGUNOS NÓDULOS PEQUEÑOS (MAMAS TIPO C).
EN LA REGIÓN RETROAREOLAR, PLANO ANTERIOR DE LA MAMA IZQUIERDA, SE VISUALIZA UNA IMAGEN NODULAR OVALADA, HIPERDENSA, CIRCUSNCRITA, DE 30 MM DE DIÁMETRO MAYOR, LA CUAL REQUERIRÁ DE EVALUACIÓN ECOGRÁFICA COMPLEMENTARIA.
NO SE OBSERVAN CALCIFICACIONES SOSPECHOSAS.
IMÁGENES NODULARES CON CARACTERES GANGLIONARES EN AMBAS REGIONES PECTOAXILARES.
CONCLUSIÓN:
- MAMAS CON ÁREAS DENSAS.
- IMAGEN NODULAR DE NATURALEZA A DETERMINAR EN MAMA IZQUIERDA.
- BI-RADS 0 (Según la ACR). Requerirá de estudio complementario.
RECOMENDACIONES:
- SE SUGIERE ECOGRAFÍA MAMARIA PARA POSTERIOR RECATEGORIZACIÓN.